EDAD: 44 años
MOTIVO DEL ESTUDIO: Control
ANTECEDENTES FAMILIARES: No
TRATAMIENTO HORMONAL: No
FUM: el mes pasado
NÚMERO DE HIJOS: 1
MAMOGRAFÍA DIGITALIZADA BILATERAL CRÁNEO-CAUDAL Y MEDIO LATERAL OBLÍCUAS
No se observan alteraciones cutáneas ni del pezón.
Las mamas son muy densas, lo que disminuye la sensibilidad mamográfica (ACR tipo d).
En ambas mamas impresionan varias opacidades nodulares ovaladas, isodensas y de márgenes oscurecidos, que miden entere 3 y 7 mm de diámetro mayor, ya delimitadas en mamografía anterior.
Se evidencian calcificaciones puntiformes aisladas en ambas mamas.
No se visualizan calcificaciones sospechosas de malignidad.
Imágenes nodulares con caracteres ganglionares en ambas regiones pectoaxilares.
CONCLUSIÓN Y VALORACIÓN:
- Mamas densas.
- Opacidades nodulares de naturaleza a determinar en ambas mamas.
- Calcificaciones con caracteres benignos en ambas mamas.
- BI-RADS ® 0 (según la ACR). Requerirá de estudio complementario.
RECOMENDACIONES:
- Se sugiere correlación con ecografía mamaria para posterior recategorización.